EDAD: 39 años
MOTIVO DEL ESTUDIO: Mastectomía izquierda por Cancer – Control
ANTECEDENTES FAMILIARES: No
TRATAMIENTO HORMONAL: No
ÚLTIMA MENSTRUACIÓN: este mes
NÚMERO DE HIJOS: 2
MAMOGRAFÍA DIGITALIZADA DERECHA CRÁNEO-CAUDAL, MEDIO LATERAL OBLÍCUA Y LATERAL ESTRICTA
NO SE OBSERVAN ALTERACIONES CUTÁNEAS NI DEL MAMELÓN.
LA MAMA SE PRESENTA HETEROGÉNEAMENTE DENSA, LO QUE PODRÍA OCULTAR ALGUNOS NÓDULOS PEQUEÑOS (MAMA TIPO C).
NO SE OBSERVAN CALCIFICACIONES SOSPECHOSAS.
SE VISUALIZAN CALCIFICACIONES PUNTIFORMES AISLADAS.
LA REGIÓN PECTOAXILAR ABARCADA SE PRESENTA LIBRE.
CONCLUSIÓN:
- MAMA CON ÁREAS DENSAS.
- CALCIFICACIONES CON CARACTERES BENIGNOS.
- BI-RADS 2 (Según la ACR).
RECOMENDACIONES:
- SUGERIMOS CORRELACIÓN CON ECOGRAFÍA MAMARIA DEBIDO AL PATRÓN MAMOGRÁFICO Y CONTROLES SEGÚN CRITERIO DEL MÉDICO TRATANTE.